Edad: 42 años
Motivo: Prótesis mamaria desde hace 12 años
Antecedentes familiares: No
Terapia hormonal: ACO
FUM: este mes
Hijos: 2

MAMOGRAFÍA DIGITALIZADA BILATERAL CRÁNEO-CAUDAL Y MEDIO LATERAL OBLÍCUAS
Mamas con prótesis de ubicación retroglandular.
Las mamas se presentan densas, lo cual disminuye la sensibilidad mamográfica (ACR tipo d).
Los implantes se presentan íntegros, sin deformaciones ni desplazamientos.
No se observan calcificaciones sospechosas.
Se visualizan calcificaciones puntiformes aisladas en ambas mamas.
Imágenes nodulares visualizados parcialmente, con caracteres ganglionares, en ambas regiones pectoaxilares.
CONCLUSIÓN:
- Mamas con prótesis.
- Mamas densas.
- Calcificaciones con caracteres benignos en ambas mamas.
- BI-RADS ® 2 (según la ACR).
RECOMENDACIONES:
- Sugerimos complementar el estudio con una ecografía mamaria.